Edad: 63 años
Motivo del estudio: Mastectomía izquierda por Cancer
Historia familiar: No
Tratamiento hormonal: No
Última menstruación: hace 18 años
Hijos: 3
MAMOGRAFÍA DIGITAL DERECHA CRÁNEO-CAUDAL, MEDIO LATERAL OBLÍCUA Y LATERAL ESTRICTA
No se observan alteraciones cutáneas ni del pezón.
La mama se presenta heterogéneamente densa, lo que podría ocultar algunos nódulos pequeños (ACR tipo c).
No se logra apreciar asimetría ni distorsión de la arquitectura parenquimatosa.
No se visualizan calcificaciones sospechosas de malignidad.
Imágenes nodulares con caracteres ganglionares, en la región pectoaxilar.
No se cuenta con estudios previos para informe comparativo.
IMPRESIÓN DIAGNÓSTICA Y VALORACIÓN:
- Mama con áreas densas.
- BI-RADS ® 1 (según la ACR).
RECOMENDACIONES:
- Se sugiere ecografía mamaria debido al patrón mamográfico.